Edad: 52 años
Motivo del estudio: Control
Historia familiar: Tía(s)
Tratamiento hormonal: No
Última menstruación: hace 2 años
Hijos: 4

MAMOGRAFÍA DIGITALIZADA BILATERAL CRÁNEO-CAUDAL Y MEDIO LATERAL OBLÍCUAS
No se observan alteraciones cutáneas ni del pezón.
Las mamas se presentan heterogéneamente densas que podría ocultar algunos nódulos pequeños (ACR tipo c).
Se evidencian calcificaciones redondeadas y puntiformes aisladas en ambas mamas.
No se visualizan calcificaciones sospechosas de malignidad.
Imagen nodular visualizado parcialmente, con carácter ganglionar, en la región pectoaxilar izquierda.
Sin cambios significativos con respecto a mamografías anterior.
CONCLUSIÓN Y VALORACIÓN:
- Mamas con áreas densas.
- Calcificaciones con caracteres benignos en ambas mamas.
- BI-RADS ® 2 (según la ACR).
RECOMENDACIONES:
- Se sugiere correlación con ecografía mamaria debido al patrón mamográfico.